EDAD: 59 años
INDICACIÓN: Control
HISTORIA FAMILIAR: No
TRATAMIENTO HORMONAL: No
FUM: hace 18 años
HIJOS: 3

MAMOGRAFÍA DIGITAL BILATERAL CRÁNEO-CAUDAL Y MEDIO LATERAL OBLÍCUAS
NO SE OBSERVAN ALTERACIONES CUTÁNEAS NI DEL MAMELÓN.
LAS MAMAS ESTÁN COMPUESTAS POR SECTORES DISPERSOS DE DENSIDAD FIBROGLANDULAR (MAMAS TIPO B).
EN EL CSE, PLANO MEDIO DE LA MAMA DERECHA, SE VISUALIZA UN ÁREA DE ASIMETRÍA FOCAL, LA CUAL PODRÍA CORRESPONDER A UNA SUPERPOSICIÓN ESTROMAL Y REQUERIRÁ DE IMÁGENES ADICIONALES.
NO SE OBSERVAN CALCIFICACIONES SOSPECHOSAS.
SE EVIDENCIAN CALCIFICACIONES PUNTIFORMES AISLADAS EN AMBAS MAMAS.
IMÁGENES NODULARES CON CARACTERES GANGLIONARES EN AMBAS REGIONES PECTOAXILARES.
CONCLUSIÓN:
- ÁREA DE DENSIDAD FOCAL ASIMÉTRICA EN MAMA DERECHA.
- CALCIFICACIONES CON CARACTERES BENIGNOS EN AMBAS MAMAS.
- BI-RADS 0 (Según la ACR). Requerirá de estudio complementario.
RECOMENDACIONES:
- SE SUGIERE ECOGRAFÍA MAMARIA O CORRELACIÓN CON ESTUDIOS ANTERIORES PARA POSTERIOR RECATEGORIZACIÓN.